Edad: 53 años
Motivo: Control
Historia familiar: No
Terapia hormonal: No
FUM: hace 11 años
Hijos: 3
MAMOGRAFÍA DIGITALIZADA BILATERAL CRÁNEO-CAUDAL Y MEDIO LATERAL OBLÍCUAS
No se observan alteraciones cutáneas ni del pezón.
Las mamas están compuestas por sectores dispersos de densidad fibroglandular (mamas tipo b).
No se observan calcificaciones sospechosas.
Se visualizan calcificaciones puntiformes aisladas en ambas mamas.
Imágenes nodulares con caracteres ganglionares en la región pectoaxilar derecha.
CONCLUSIÓN:
- Calcificaciones con caracteres benignos en ambas mamas.
- BI-RADS ® 2 (según la ACR).
RECOMENDACIONES:
- Se sugiere control anual.